EDAD: 41 años
MOTIVO: Control
HISTORIA FAMILIAR: No
TERAPIA HORMONAL: Antic
ÚLTIMA MENSTRUACIÓN: este mes
NÚMERO DE HIJOS: 4
MAMOGRAFÍA DIGITAL BILATERAL CRÁNEO-CAUDAL Y MEDIO LATERAL OBLÍCUAS
NO SE OBSERVAN ALTERACIONES CUTÁNEAS NI DEL PEZÓN.
LAS MAMAS SON MUY DENSAS, LO QUE DISMINUYE LA SENSIBILIDAD MAMOGRÁFICA (MAMAS TIPO D).
EN AMBAS MAMAS IMPRESIONAN ALGUNAS OPACIDADES NODULARES OVALADAS, ISODENSAS Y DE MÁRGENES OSCURECIDOS, QUE MIDEN ENTRE 4 Y 7 MM DE DIÁMETRO MAYOR.
NO SE OBSERVAN CALCIFICACIONES SOSPECHOSAS.
SE EVIDENCIAN CALCIFICACIONES PUNTIFORMES AISLADAS EN AMBAS MAMAS.
IMÁGENES NODULARES CON CARACTERES GANGLIONARES, EN AMBAS REGIONES PECTOAXILARES.
SIN CAMBIOS SIGNIFICATIVOS CON RESPECTO A MAMOGRAFÍA ANTERIOR.
CONCLUSIÓN:
- MAMAS DENSAS.
- OPACIDADES NODULARES DE NATURALEZA A DETERMINAR EN AMBAS MAMAS.
- CALCIFICACIONES CON CARACTERES BENIGNOS EN AMBAS MAMAS.
- BI-RADS 0 (Según la ACR). Requerirá de estudio complementario.
RECOMENDACIONES:
- SE SUGIERE ECOGRAFÍA MAMARIA PARA POSTERIOR RECATEGORIZACIÓN.